Edad: 47 años
Indicación: Control
Antecedentes familiares: No
Tratamiento hormonal: No
FUM: el mes pasado
Número de hijos: 2
MAMOGRAFÍA DIGITALIZADA BILATERAL CRÁNEO-CAUDAL Y MEDIO LATERAL OBLÍCUAS
No se observan alteraciones cutáneas ni del pezón.
Las mamas se presentan heterogéneamente densas que podría ocultar algunos nódulos pequeños (ACR tipo c).
No se visualizan calcificaciones sospechosas de malignidad.
Se evidencian calcificaciones puntiformes aisladas en ambas mamas.
Imágenes nodulares con caracteres ganglionares en ambas regiones pectoaxilares.
Sin cambios significativos con respecto a mamografía anterior.
CONCLUSIÓN Y VALORACIÓN:
- Mamas con áreas densas.
- Calcificaciones con caracteres benignos en ambas mamas.
Última ecografía mamaria con la que contamos informa probable conducto complejo izquierdo. BI-RADS ® 0 (según la ACR).
RECOMENDACIONES:
- Se sugiere correlación con ecografía mamaria actualizada y control mamográfico según criterio del médico tratante.